Edad: 62 años
Motivo del estudio: Control
Historia familiar: No
Terapia hormonal: No
Última menstruación: hace 16 años
MAMOGRAFÍA DIGITALIZADA BILATERAL CRÁNEO-CAUDAL Y MEDIO LATERAL OBLÍCUAS
No se observan alteraciones cutáneas ni del pezón.
Las mamas se presentan heterogéneamente densas que podría ocultar algunos nódulos pequeños (ACR tipo c).
Impresionan algunas asimetrías de aspecto nodular en ambas mamas.
No se visualizan calcificaciones sospechosas de malignidad.
Se evidencian calcificaciones vasculares incipientes en ambas mamas.
Imágenes nodulares con caracteres ganglionares en ambas regiones pectoaxilares.
No se cuenta con estudios previos para informe comparativo.
CONCLUSIÓN Y VALORACIÓN:
- Mamas con áreas densas.
- Asimetrías nodulares en ambas mamas.
- Calcificaciones con caracteres benignos en ambas mamas.
- BI-RADS ® 0 (según la ACR).
RECOMENDACIONES:
- Se sugiere correlación con ecografía mamaria para posterior recategorización.